Edad: 60 años
Motivo: Control
Antecedentes familiares: No
Terapia hormonal: No
FUM: hace 10 años
Hijos: 3

MAMOGRAFÍA DIGITAL BILATERAL CRÁNEO-CAUDAL Y MEDIO LATERAL OBLÍCUAS
NO SE OBSERVAN ALTERACIONES CUTÁNEAS NI DEL MAMELÓN.-
LAS MAMAS SE PRESENTAN HETEROGÉNEAMENTE DENSAS EN AMBAS REGIONES RETROAREOLARES Y CUADRANTES SUPEROEXTERNOS, QUE PODRÍAN OCULTAR ALGUNOS NÓDULOS PEQUEÑOS, EL RESTO DE LAS DOS MAMAS SE COMPONE DE SECTORES DISPERSOS DE DENSIDAD FIBROGLANDULAR (MAMAS TIPO C).-
NO SE OBSERVAN  CALCIFICACIONES SOSPECHOSAS.-
SE VISUALIZAN CALCIFICACIONES VASCULARES INCIPIENTES Y PUNTIFORMES AISLADAS EN AMBAS MAMAS.-
LAS REGIONES PECTOAXILARES ABARCADAS SE PRESENTAN LIBRES.-
CONCLUSIÓN:
- MAMAS CON ÁREAS DENSAS.-
- CALCIFICACIONES CON CARACTERES BENIGNOS EN AMBAS MAMAS.-
- BI-RADS 2 (Según la ACR).-
RECOMENDACIONES:
- SE SUGIERE CORRELACIÓN CON ECOGRAFÍA MAMARIA DEBIDO AL PATRÓN MAMOGRÁFICO.-